Edad: 28 años
Motivo: Nódulo en mama derecha por ecografía
Historia familiar: Madre
Terapia hormonal: Antic
FUM: este mes
Hijos: 0

MAMOGRAFÍA DIGITALIZADA BILATERAL CRÁNEO-CAUDAL Y MEDIO LATERAL OBLÍCUAS
No se observan alteraciones cutáneas ni del pezón.
Las mamas son muy densas, lo que disminuye la sensibilidad mamográfica (ACR tipo d).
No se visualizan calcificaciones sospechosas de malignidad.
Imágenes nodulares con caracteres ganglionares en ambas regiones pectoaxilares.
CONCLUSIÓN Y VALORACIÓN:
- Mamas densas.
Ecografías mamarias previas informan nódulo sólido en la mama derecha, la cual no logramos delimitar por este método. BI-RADS ® 2 (según la ACR).
RECOMENDACIONES:
- Se sugiere correlación con ecografía mamaria actualizada y control mamográfico según criterio del médico tratante.